Edad: 39 años
Motivo del estudio: Cirugía de mama derecha por nódulo en el 2016
Antecedentes familiares: Prima(s)
Tratamiento hormonal: No
Última menstruación: hace 11 años
Número de hijos: 2

MAMOGRAFÍA DIGITAL BILATERAL CRÁNEO-CAUDAL Y MEDIO LATERAL OBLÍCUAS
NO SE OBSERVAN ALTERACIONES CUTÁNEAS NI DEL MAMELÓN.
LAS MAMAS SON MUY DENSAS, LO QUE DISMINUYE LA SENSIBILIDAD MAMOGRÁFICA (MAMAS TIPO D).
EN AMBAS MAMAS IMPRESIONAN ALGUNAS OPACIDADES NODULARES OVALADAS, ISODENSAS Y DE MÁRGENES OSCURECIDOS, QUE MIDEN ENTRE 5 Y 12 MM DE DIÁMETRO MAYOR.
NO SE OBSERVAN CALCIFICACIONES SOSPECHOSAS.
IMÁGENES NODULARES CON CARACTERES GANGLIONARES, EN AMBAS REGIONES PECTOAXILARES.
EN ESTUDIO ACTUAL SE VISUALIZAN EN AMBAS MAMAS ALGUNAS IMÁGENES NODULARES NO DELIMITADAS EN MAMOGRAFÍA ANTERIOR DEL 20-02-21.
CONCLUSIÓN:
- MAMAS DENSAS.
- OPACIDADES NODULARES DE NATURALEZA A DETERMINAR EN AMBAS MAMAS.
- BI-RADS 0 (Según la ACR). Requerirá de estudio complementario.
RECOMENDACIONES:
- SE SUGIERE ECOGRAFÍA MAMARIA PARA POSTERIOR RECATEGORIZACIÓN.